Edad: 40 años
Indicación: Tumoración en mama izquierda
Antecedentes familiares: No
Terapia hormonal: No
FUM: el mes pasado
Hijos: 1
MAMOGRAFÍA DIGITALIZADA BILATERAL CRÁNEO-CAUDAL Y MEDIO LATERAL OBLÍCUAS
Las mamas se presentan heterogéneamente densas que podría ocultar algunos nódulos pequeños (ACR tipo c).
Mama izquierda con engrosamiento trabecular difuso, en probable relación a edema.
En el plano posterior de ambas mamas, se evidencian dos imágenes nodulares ovaladas, isodensas, circunscritas, la del lado derecho en la unión de cuadrantes externos, y mide 6 mm y la del izquierdo, en el CSE, de 5 mm de diámetro mayor (¿ganglios linfáticos intramamarios?).
No se visualizan calcificaciones sospechosas de malignidad.
Imágenes nodulares con caracteres ganglionares en ambas regiones pectoaxilares.
No se cuenta con estudios previos para informe comparativo.
CONCLUSIÓN Y VALORACIÓN:
- Mamas con áreas densas.
- Mama izquierda con imagen sugerente de proceso inflamatorio.
- Imágenes nodulares de naturaleza a determinar en ambas mamas.
- BI-RADS ® 0 (según la ACR). Requerirá de estudio complementario.
RECOMENDACIONES:
- Se sugiere correlación con ecografía mamaria para posterior recategorización.